EDAD: 66 años
MOTIVO DEL ESTUDIO: Primer control mamográfico
HISTORIA FAMILIAR: Hermana(s)
TERAPIA HORMONAL: No
ÚLTIMA MENSTRUACIÓN: hace 8 años
NÚMERO DE HIJOS: 4
MAMOGRAFÍA DIGITAL BILATERAL CRÁNEO-CAUDAL Y MEDIO LATERAL OBLÍCUAS
NO SE OBSERVAN ALTERACIONES CUTÁNEAS NI DEL MAMELÓN.
LAS MAMAS ESTÁN COMPUESTAS POR TEJIDO ADIPOSO CASI EN SU TOTALIDAD (MAMAS TIPO A).
EN EL CSE, PLANO MEDIO DE LA MAMA DERECHA, SE VISUALIZA UNA IMAGEN NODULAR OVALADA Y MÁRGENES MAL DEFINIDOS, DE 11 MM DE DIÁMETRO MAYOR, CON UNA CALCIFICACIÓN ASOCIADA.
EN EL CII, PLANO MEDIO DE LA MAMA IZQUIERDA, SE OBSERVA UNA PEQUEÑA IMAGEN NODULAR, OVALADA, ISODENSA, CIRCUNSCRITA, DE 5 MM DE DIÁMETRO MAYOR.
NO SE OBSERVAN CALCIFICACIONES SOSPECHOSAS.
SE EVIDENCIAN CALCIFICACIONES PUNTIFORMES AISLADAS AMBAS MAMAS.
IMÁGENES NODULARES CON CARACTERES GANGLIONARES EN AMBAS REGIONES PECTOAXILARES.
CONCLUSIÓN:
- IMÁGENES NODULARES DE NATURALEZA A DETERMINAR EN AMBAS MAMAS.
- CALCIFICACIONES CON CARACTERES BENIGNOS EN AMBAS MAMAS.
- BI-RADS 0 (Según la ACR). Requerirá de estudio complementario.
RECOMENDACIONES:
- SE SUGIERE ECOGRAFÍA MAMARIA PARA POSTERIOR RECATEGORIZACIÓN.